EDAD: 52 años
MOTIVO: Mastectomía + reconstrucción con prótesis bilateral
ANTECEDENTES FAMILIARES: No
TRATAMIENTO HORMONAL: No
ÚLTIMA MENSTRUACIÓN: hace 5 años
HIJOS: 2

MAMOGRAFÍA DIGITALIZADA BILATERAL CRÁNEO-CAUDAL Y MEDIO LATERAL OBLÍCUAS
Mamas con prótesis de ubicación retropectoral.
Las mamas están compuestas por tejido adiposo casi en su totalidad (mamas tipo a).
Los implantes se presentan íntegros, sin deformaciones ni desplazamientos
No se evidencian calcificaciones sospechosas.
Se visualizan calcificaciones puntiformes aisladas en ambas mamas.
Imágenes nodulares con caracteres ganglionares en ambas regiones pectoaxilares.
Sin cambios significativos con respecto a mamografía anterior.
CONCLUSIÓN:
-   Mamas con prótesis.
-   Calcificaciones con caracteres benignos en ambas mamas.
-   Bi-rads 2 (según la ACR).
RECOMENDACIONES:
- Sugerimos correlación con ecografía mamaria y control mamográfico anual.